Edad: 50 años
Indicación: Control
Historia familiar: No
Tratamiento hormonal: No
Última menstruación: hace 10 años
Hijos: 3
MAMOGRAFÍA DIGITALIZADA BILATERAL CRÁNEO-CAUDAL Y MEDIO LATERAL OBLÍCUAS
No se observan alteraciones cutáneas ni del pezón.
Las mamas están compuestas por tejido adiposo casi en su totalidad (ACR tipo a).
No se logra apreciar nódulos, asimetrías ni distorsión de la arquitectura parenquimatosa.
No se visualizan calcificaciones sospechosas de malignidad.
Se evidencia una calcificación anular y una redondeada en la mama derecha.
Imágenes nodulares con caracteres ganglionares en ambas regiones pectoaxilares, algunos parcialmente visualizados.
Sin cambios significativos con respecto a mamografía anterior.
CONCLUSIÓN Y VALORACIÓN:
- Calcificaciones con caracteres benignos en la mama derecha.
- BI-RADS ® 2 (según la ACR).
RECOMENDACIONES:
- Se sugiere control mamográfico anual.